EDAD: 59 años
MOTIVO: Control
ANTECEDENTES FAMILIARES: Hermana(s)
TERAPIA HORMONAL: No
FUM: hace 8 años
NÚMERO DE HIJOS: 2
MAMOGRAFÍA DIGITALIZADA BILATERAL CRÁNEO-CAUDAL Y MEDIO LATERAL OBLÍCUAS
No se observan alteraciones cutáneas ni del pezón.
Las mamas están compuestas por sectores dispersos de densidad fibroglandular (mamas tipo b).
No se observan calcificaciones sospechosas.
Se evidencian calcificaciones vasculares incipientes y puntiformes aisladas en ambas mamas.
Imágenes nodulares con caracteres ganglionares, en ambas regiones pectoaxilares.
Observación: En ambas mamas se visualizan algunas imágenes densas puntiformes, las cuales corresponderían a defectos artefactuales.
CONCLUSIÓN:
- Calcificaciones con caracteres benignos en ambas mamas.
- Bi-rads 2 (según la ACR).
RECOMENDACIONES:
- Se sugiere correlación con ecografía mamaria y control mamográfico anual.